Edad: 63 años
Motivo: Cirugía de mama derecha por nódulo
Antecedentes familiares: No
Tratamiento hormonal: No
Última menstruación: hace 10 años
Número de hijos: 3
MAMOGRAFÍA DIGITALIZADA BILATERAL CRÁNEO-CAUDAL Y MEDIO LATERAL OBLÍCUAS
Las mamas están compuestas por sectores dispersos de densidad fibroglandular (ACR tipo b).
En la unión de cuadrantes, plano medio de la mama derecha, se observa una imagen nodular ovalada, isodensa, circunscrita, de 11 mm de diámetro mayor, con calcificaciones groseras, en “palomitas de maíz” asociadas, ya delimitada en mamografía anterior, compatible con fibroadenoma involutivo calcificado.
Se evidencian calcificaciones vasculares incipientes y puntiformes aisladas en ambas mamas y una anular en la mama izquierda.
No se visualizan calcificaciones sospechosas de malignidad.
En la región pectoaxilar derecha, impresiona estroma mamario escaso, compatible con mama supernumeraria Tipo IV (clasificación de Kajava).
Imágenes nodulares con caracteres ganglionares en ambas regiones pectoaxilares.
CONCLUSIÓN Y VALORACIÓN:
- Imagen nodular con caracteres de fibroadenoma calcificado en la mama derecha.
- Calcificaciones con caracteres benignos en ambas mamas.
- Imagen sugerente de mama axilar derecha.
- BI-RADS ® 2 (según la ACR).
RECOMENDACIONES:
- Se sugiere correlación con ecografía mamaria y control mamográfico anual.